Edad: 40 años
Motivo del estudio: Control
Antecedentes familiares: No
Terapia hormonal: No
Última menstruación: este mes

MAMOGRAFÍA DIGITAL BILATERAL CRÁNEO-CAUDAL Y MEDIO LATERAL OBLÍCUAS
NO SE OBSERVAN ALTERACIONES CUTÁNEAS NI DEL MAMELÓN.
LAS MAMAS SE PRESENTAN HETEROGÉNEAMENTE DENSAS QUE PODRÍA OCULTAR ALGUNOS NÓDULOS PEQUEÑOS, OBSERVÁNDOSE MAYOR CONFLUENCIA ESTROMAL EN AMBAS REGIONES RETROAREOLARES (MAMAS TIPO C).
EN AMBAS MAMAS SE IMPRESIONAN ALGUNAS OPACIDADES NODULARES OVALADAS, ISODENSAS Y DE MÁRGENES OSCURECIDOS, QUE MIDEN ENTRE 4 Y 8 MM DE DIÁMETRO MAYOR, LAS CUALES REQUERIRÁN DE EVALUACIÓN ECOGRÁFICA.
NO SE OBSERVAN CALCIFICACIONES SOSPECHOSAS.
SE EVIDENCIAN CALCIFICACIONES PUNTIFORMES AISLADAS EN AMBAS MAMAS.
LAS REGIONES PECTOAXILARES ABARCADAS SE PRESENTAN LIBRES.
CONCLUSIÓN:
- MAMAS CON ÁREAS DENSAS.
- OPACIDADES NODULARES DE NATURALEZA A DETERMINAR EN AMBAS MAMAS.
- CALCIFICACIONES CON CARACTERES BENIGNOS EN AMBAS MAMAS.
- BI-RADS 0 (Según la ACR). Requerirá de estudio complementario.
RECOMENDACIONES:
- SE SUGIERE ECOGRAFÍA MAMARIA PARA POSTERIOR RECATEGORIZACIÓN.